Edad: 55 años
Motivo del estudio: Control
Antecedentes familiares: Tía(s)
Tratamiento hormonal: No
Última menstruación: hace 4 años
Hijos: 3

MAMOGRAFÍA DIGITALIZADA BILATERAL CRÁNEO-CAUDAL Y MEDIO LATERAL OBLÍCUAS
No se observan alteraciones cutáneas ni del pezón.
Las mamas se presentan heterogéneamente densas que podría ocultar algunos nódulos pequeños (ACR tipo c).
Se evidencian calcificaciones puntiformes aisladas en ambas mamas.
No se visualizan calcificaciones sospechosas de malignidad.
Las regiones pectoaxilares abarcadas se presentan libres.
Sin cambios significativos con respecto a mamografías anteriores.
CONCLUSIÓN Y VALORACIÓN:
- Mamas con áreas densas.
- Calcificaciones con caracteres benignos en ambas mamas.
Ecografía mamaria con la que contamos informa pequeña formación quística en mama derecha.
- En confrontación mamográfica y ecográfica, corresponde a BI-RADS ® 2 (según la ACR).
RECOMENDACIONES:
- Se sugiere correlación con ecografía mamaria actualizada y control mamográfico anual.